Edad: 70 años
Motivo: Control
Historia familiar: No
Terapia hormonal: No
FUM: hace 27 años
Número de hijos: 0

MAMOGRAFÍA DIGITALIZADA BILATERAL CRÁNEO-CAUDAL Y MEDIO LATERAL OBLÍCUAS
NO SE OBSERVAN ALTERACIONES CUTÁNEAS NI DEL PEZÓN.
LAS MAMAS ESTÁN COMPUESTAS POR SECTORES DISPERSOS DE DENSIDAD FIBROGLANDULAR, OBSERVÁNDOSE MAYOR CONFLUENCIA ESTROMAL EN AMBAS REGIONES RETROAREOLARES (MAMAS TIPO B).
NO SE OBSERVAN CALCIFICACIONES SOSPECHOSAS.
SE VISUALIZAN CALCIFICACIONES PUNTIFORMES AISLADAS EN AMBAS MAMAS.
IMÁGENES NODULARES, VISUALIZADOS PARCIALMENTE, CON CARACTERES GANGLIONARES, EN AMBAS REGIONES PECTOAXILARES.
EN ESTUDIO ACTUAL NO DELIMITAMOS IMAGEN NODULAR EN MAMA DERECHA, DESCRITO EN MAMOGRAFÍA ANTERIOR.
CONCLUSIÓN:
- CALCIFICACIONES CON CARACTERES BENIGNOS EN AMBAS MAMAS.
- BI-RADS 2 (Según la ACR).
RECOMENDACIONES:
- SE SUGIERE CORRELACIÓN CON ECOGRAFÍA MAMARIA Y CONTROL MAMOGRÁFICO ANUAL.